EDAD: 52 años
MOTIVO: Control
ANTECEDENTES FAMILIARES: Madre
TRATAMIENTO HORMONAL: No
FUM: hace 2 años
NÚMERO DE HIJOS: 3
MAMOGRAFÍA DIGITALIZADA BILATERAL CRÁNEO-CAUDAL Y MEDIO LATERAL OBLÍCUAS
No se observan alteraciones cutáneas ni del pezón.
Las mamas se presentan heterogéneamente densas que podría ocultar algunos nódulos pequeños, observándose mayor confluencia estromal en ambos cuadrantes superoexternos (ACR tipo c).
Se evidencian calcificaciones vasculares incipientes y puntiformes aisladas en ambas mamas.
No se visualizan calcificaciones sospechosas de malignidad.
Imágenes nodulares con caracteres ganglionares, en ambas regiones pectoaxilares.
No se cuenta con estudios previos para informe comparativo.
IMPRESIÓN DIAGNÓSTICA Y VALORACIÓN:
- Mamas con áreas densas.
- Calcificaciones con caracteres benignos en ambas mamas.
- BI-RADS ® 2 (según la ACR).
RECOMENDACIONES:
- Se sugiere correlación con ecografía mamaria debido al patrón mamográfico y control mamográfico anual.